Edad: 40 años
Indicación: Primer control mamográfico
Historia familiar: No
Terapia hormonal: No
FUM: el mes pasado
Hijos: 2
MAMOGRAFÍA DIGITALIZADA BILATERAL CRÁNEO-CAUDAL Y MEDIO LATERAL OBLÍCUAS
NO SE OBSERVAN ALTERACIONES CUTÁNEAS NI DEL PEZÓN.
LAS MAMAS ESTÁN COMPUESTAS POR SECTORES DISPERSOS DE DENSIDAD FIBROGLANDULAR (MAMAS TIPO B).
EN AMBAS MAMAS IMPRESIONAN ALGUNAS OPACIDADES NODULARES OVALADAS, ISODENSAS Y DE MÁRGENES OSCURECIDOS, QUE MIDEN ENTRE 4 Y 7 MM DE DIÁMETRO MAYOR.
NO SE OBSERVAN CALCIFICACIONES SOSPECHOSAS.
LAS REGIONES PECTOAXILARES ABARCADAS SE PRESENTAN LIBRES.
CONCLUSIÓN:
- OPACIDADES NODULARES DE NATURALEZA A DETERMINAR EN AMBAS MAMAS.
- BI-RADS 0 (Según la ACR). Requerirá de estudio complementario.
RECOMENDACIONES:
- SE SUGIERE ECOGRAFÍA MAMARIA PARA POSTERIOR RECATEGORIZACIÓN.